Edad: 53 años
Motivo: Control
Historia familiar: Prima(s)
Terapia hormonal: No
FUM: hace 13 años

MAMOGRAFÍA DIGITALIZADA BILATERAL CRÁNEO-CAUDAL Y MEDIO LATERAL OBLÍCUAS
No se observan alteraciones cutáneas ni del pezón.
Las mamas están compuestas por sectores dispersos de densidad fibroglandular (ACR tipo b).
En el CSE, plano medio de la mama izquierda, se visualizan dos imágenes nodulares adyacentes, ovalada, isodensas, circunscritas, de 7 y 8 mm de diámetro mayor, con calcificaciones groseras asociadas.
No se evidencian calcificaciones sospechosas de malignidad.
Imágenes nodulares con caracteres ganglionares en ambas regiones pectoaxilares.
No se cuenta con estudios previos para informe comparativo.
CONCLUSIÓN:
- Imágenes sugerentes de fibroadenomas calcificados en la mama izquierda.
- BI-RADS ® 2 (según la ACR).
RECOMENDACIONES:
- Se sugiere correlación con ecografía mamaria y control mamográfico anual.